Edad: 64 años
Motivo: Cirugía conservadora de mama izquierda por Cancer hace 1 año
Historia familiar: No
Tratamiento hormonal: No
FUM: hace 18 años
Número de hijos: 7
MAMOGRAFÍA DIGITALIZADA BILATERAL CRÁNEO-CAUDAL Y MEDIO LATERAL OBLÍCUAS
Las mamas están compuestas por sectores dispersos de densidad fibroglandular (tipo b).
En la mama izquierda se observa marcado engrosamiento trabecular y cutáneo difuso, en probable relación a edema y un área de distorsión de la arquitectura parenquimatosa retroareolar, a correlacionar con antecedente quirúrgico de la paciente.
No se observan calcificaciones sospechosas.
Se evidencian calcificaciones vasculares incipientes y calcificaciones puntiformes aisladas en ambas mamas.
Imágenes nodulares con caracteres ganglionares en la región pectoaxilar derecha. Retracción cutánea en región pectoaxilar izquierda, sin evidencia de imágenes ganglionares.
CONCLUSIÓN:
- Área de distorsión parenquimatosa en mama izquierda, en probable relación a cambios posquirúrgicos.
- Engrosamiento trabecular difuso de mama izquierda, en probable relación a edema.
- Bi-rads 0 (según la ACR). Requerirá de estudio complementario.
RECOMENDACIONES:
- Se sugiere ecografía mamaria actualizada para posterior recategorización.